Edad: 43 años
Indicación: Control
Historia familiar: No
Terapia hormonal: No
Número de hijos: 0

MAMOGRAFÍA DIGITAL BILATERAL CRÁNEO-CAUDAL Y MEDIO LATERAL OBLÍCUAS
NO SE OBSERVAN ALTERACIONES CUTÁNEAS NI DEL PEZÓN.
LAS MAMAS SON MUY DENSAS, LO QUE DISMINUYE LA SENSIBILIDAD MAMOGRÁFICA (TIPO D).
NO SE OBSERVAN CALCIFICACIONES SOSPECHOSAS.
SE VISUALIZAN CALCIFICACIONES PUNTIFORMES AISLADAS EN AMBAS MAMAS.
IMÁGENES NODULARES CON CARACTERES GANGLIONARES EN AMBAS REGIONES PECTOAXILARES.
SIN CAMBIOS SIGNIFICATIVOS CON RESPECTO A MAMOGRAFÍA ANTERIOR.
CONCLUSIÓN:
- MAMAS DENSAS.
- CALCIFICACIONES CON CARACTERES BENIGNOS EN AMBAS MAMAS.
- BI-RADS 2 (Según la ACR).
RECOMENDACIONES:
- SE SUGIERE ECOGRAFÍA MAMARIA DEBIDO AL PATRÓN MAMOGRÁFICO Y CONTROLES SEGÚN CRITERIO DEL MÉDICO TRATANTE.